Edad: 59 años
Indicación: Nódulo palpable en mama izquierda
Antecedentes familiares: No
Terapia hormonal: No
FUM: hace 14 años
Número de hijos: 5
MAMOGRAFÍA DIGITALIZADA BILATERAL CRÁNEO-CAUDAL Y MEDIO LATERAL OBLÍCUAS
No se observan alteraciones cutáneas ni del pezón.
Las mamas están compuestas por sectores dispersos de densidad fibroglandular (ACR tipo b).
En el CSE, plano medio de la mama izquierda, impresiona un área de asimetría focal, de aspecto irregular, la cual requerirá de evaluación complementaria.
Se evidencian calcificaciones puntiformes aisladas en ambas mamas y una calcificación anular en la mama izquierda.
No se visualizan calcificaciones sospechosas de malignidad.
Imágenes nodulares con caracteres ganglionares en ambas regiones pectoaxilares.
CONCLUSIÓN Y VALORACIÓN:
- Área de asimetría focal en mama izquierda, la cual, según ecografía mamaria, correspondería a formación nodular sólida.
- Calcificaciones con caracteres benignos en ambas mamas.
- En confrontación mamográfica y ecográfica, corresponde a BI-RADS ® 4A (según la ACR).
RECOMENDACIONES:
- Se sugiere caracterización histológica de la lesión, en ausencia de contraindicación clínica.